Edad: 52 años
Indicación: Control
Antecedentes familiares: No
Tratamiento hormonal: No
Última menstruación: este mes
Hijos: 3
MAMOGRAFÍA DIGITAL BILATERAL CRÁNEO-CAUDAL Y MEDIO LATERAL OBLÍCUAS
NO SE OBSERVAN ALTERACIONES CUTÁNEAS NI DEL MAMELÓN.
LAS MAMAS SE PRESENTAN HETEROGÉNEAMENTE DENSAS QUE PODRÍA OCULTAR ALGUNOS NÓDULOS PEQUEÑOS (MAMAS TIPO C).
EN AMBAS MAMAS IMPRESIONAN ALGUNAS OPACIDADES NODULARES OVALADAS, ISODENSAS Y DE MÁRGENES OSCURECIDOS, QUE MIDEN ENTRE 5 Y 12 MM DE DIÁMETRO MAYOR.
NO SE OBSERVAN CALCIFICACIONES SOSPECHOSAS.
SE EVIDENCIAN CALCIFICACIONES PUNTIFORMES AISLADAS EN AMBAS MAMAS.
LAS REGIONES PECTOAXILARES ABARCADAS SE PRESENTAN LIBRES.
SIN CAMBIOS SIGNIFICATIVOS CON RESPECTO A MAMOGRAFÍA ANTERIOR DEL 19-10-21.
CONCLUSIÓN:
- MAMAS CON ÁREAS DENSAS.
- CALCIFICACIONES CON CARACTERES BENIGNOS EN AMBAS MAMAS.
- IMÁGENES NODULARES EN AMBAS MAMAS, LAS CUALES SEGÚN ECOGRAFÍA MAMARIA REALIZADA EN FECHA 21-11-16 CORRESPONDERÍAN A FORMACIONES QUÍSTICAS.
- BI-RADS 2 (Según la ACR).
RECOMENDACIONES:
- SE SUGIERE CORRELACIÓN CON ECOGRAFÍA MAMARIA ACTUALIZADA.